Edad: 51 años
Motivo del estudio: Tumoración en mama izquierda
Antecedentes familiares: No
Terapia hormonal: No
Última menstruación: hace 2 años
Número de hijos: 4

MAMOGRAFÍA DIGITALIZADA BILATERAL CRÁNEO-CAUDAL Y MEDIO LATERAL OBLÍCUAS
Las mamas están compuestas por sectores dispersos de densidad fibroglandular (ACR tipo b).
En el CSI, plano posterior de la mama izquierda, se visualiza parcialmente una imagen nodular irregular, hiperdensa y de márgenes espiculados, de aproximadamente 35 mm de diámetro, la cual impresiona en contacto con el pectoral. Adyacente a la misma, en la incidencia MLO, región superior, se observa un área de asimetría, la cual no presenta traducción ecográfica.
No se visualizan calcificaciones sospechosas de malignidad.
Las regiones pectoaxilares abarcadas se presentan libres.
CONCLUSIÓN Y VALORACIÓN:
- Imagen nodular sospechosa en mama izquierda, la cual, según ecografía mamaria previa, correspondería a masa sólida asociada a adenopatía axilar ipsilateral.
- En confrontación mamográfica y ecográfica corresponde a BI-RADS ® 5 (según la ACR).
RECOMENDACIONES:
- Se sugiere caracterización histológica de la lesión.